EDAD: 41 años
INDICACIÓN: Primer control mamográfico
ANTECEDENTES FAMILIARES: No
TRATAMIENTO HORMONAL: ACO
FUM: este mes
NÚMERO DE HIJOS: 4

MAMOGRAFÍA DIGITAL BILATERAL CRÁNEO-CAUDAL Y MEDIO LATERAL OBLÍCUAS
NO SE OBSERVAN ALTERACIONES CUTÁNEAS NI DEL MAMELÓN.
LAS MAMAS ESTÁN COMPUESTAS POR SECTORES DISPERSOS DE DENSIDAD FIBROGLANDULAR (MAMAS TIPO B).
NO SE OBSERVAN CALCIFICACIONES SOSPECHOSAS.
LAS REGIONES PECTOAXILARES ABARCADAS SE PRESENTAN LIBRES.
CONCLUSIÓN:
- MAMOGRAFÍA DENTRO DE LOS PARÁMETROS NORMALES PARA LA EDAD DE LA PACIENTE.
- BI-RADS 1 (Según la ACR).
RECOMENDACIONES:
- SE SUGIERE CORRELACIÓN CON ECOGRAFÍA MAMARIA Y CONTROLES SEGÚN CRITERIO DEL MÉDICO TRATANTE.